Edad: 47 años
Motivo del estudio: Control
Antecedentes familiares: Abuela(s)
Terapia hormonal: No
FUM: este mes
Número de hijos: 2

MAMOGRAFÍA DIGITAL BILATERAL CRÁNEO-CAUDAL Y MEDIO LATERAL OBLÍCUAS
NO SE OBSERVAN ALTERACIONES CUTÁNEAS NI DEL MAMELÓN.
LAS MAMAS SE PRESENTAN HETEROGÉNEAMENTE DENSAS QUE PODRÍA OCULTAR ALGUNOS NÓDULOS PEQUEÑOS (MAMAS TIPO C).
EN LA REGIÓN RETROAREOLAR, PLANO ANTERIOR DE LA MAMA DERECHA, SE VISUALIZA UN ÁREA DE ASIMETRÍA FOCAL, YA VISUALIZADA EN MAMAOGRAFÍA ANTERIOR DE FECHA 14-11-19, LA CUAL PODRÍA CORRESPONDER A UNA SUPERPOSICIÓN ESTROMAL Y REQUERIRÁ DE EVALUACIÓN COMPLEMENTARIA.
NO SE OBSERVAN CALCIFICACIONES SOSPECHOSAS.
IMÁGENES NODULARES CON CARACTERES GANGLIONARES EN AMBAS REGIONES PECTOAXILARES.
CONCLUSIÓN:
- MAMAS CON ÁREAS DENSAS.
- ÁREA DE ASIMETRÍA FOCAL EN MAMA DERECHA.
- BI-RADS 0 (Según la ACR).
RECOMENDACIONES:
- SE SUGIERE ECOGRAFÍA MAMARIA PARA POSTERIOR RECATEGORIZACIÓN.